Edad: 40 años
Motivo: Primer control mamográfico
Antecedentes familiares: No
Terapia hormonal: No
Última menstruación: el mes pasado
Número de hijos: 2

MAMOGRAFÍA DIGITAL BILATERAL CRÁNEO-CAUDAL Y MEDIO LATERAL OBLÍCUAS
NO SE OBSERVAN ALTERACIONES CUTÁNEAS.
LAS MAMAS ESTÁN COMPUESTAS POR TEJIDO ADIPOSO CASI EN SU TOTALIDAD (MAMAS TIPO A).
NO SE OBSERVAN CALCIFICACIONES SOSPECHOSAS.
IMÁGENES NODULARES CON CARACTERES GANGLIONARES EN AMBAS REGIONES PECTOAXILARES.
CONCLUSIÓN:
- MAMOGRAFÍA DENTRO DE LOS PARÁMETROS NORMALES PARA LA EDAD DE LA PACIENTE.
- BI-RADS 1 (Según la ACR).
RECOMENDACIONES:
- SE SUGIERE CONTROL MAMOGRÁFICO BIANUAL.